Edad: 44 años
Indicación: Primer control mamográfico
Historia familiar: No
Terapia hormonal: No
FUM: el mes pasado
Número de hijos: 4
MAMOGRAFÍA DIGITAL BILATERAL CRÁNEO-CAUDAL Y MEDIO LATERAL OBLÍCUAS
No se observan alteraciones cutáneas ni del pezón.
Las mamas se presentan heterogéneamente densas que podrían ocultar algunos nódulos pequeños (ACR tipo c).
No se logra apreciar asimetrías ni distorsión de la arquitectura parenquimatosa.
No se visualizan calcificaciones sospechosas de malignidad.
Imágenes nodulares visualizados parcialmente, con caracteres ganglionares, en ambas regiones pectoaxilares.
No se cuenta con estudios previos para informe comparativo.
IMPRESIÓN DIAGNÓSTICA Y VALORACIÓN:
- Mamas con áreas densas.
- BI-RADS ® 1 (según la ACR).
RECOMENDACIONES:
- Se sugiere correlación con ecografía mamaria debido al patrón mamográfico y control mamográfico anual.